Edad: 71 años
Motivo del estudio: Control
Historia familiar: No
Terapia hormonal: No
FUM: hace 28 años
Número de hijos: 2

MAMOGRAFÍA DIGITAL BILATERAL CRÁNEO-CAUDAL Y MEDIO LATERAL OBLÍCUAS
NO SE OBSERVAN ALTERACIONES CUTÁNEAS NI DEL PEZÓN
LAS MAMAS ESTÁN COMPUESTAS POR SECTORES DISPERSOS DE DENSIDAD FIBROGLANDULAR (TIPO B).
EN LA UNIÓN DE CUADRANTES EXTERNOS, PLANO MEDIO DE LA MAMA DERECHA, SE VISUALIZA UN ÁREA DE ASIMETRÍA FOCAL, LA CUAL PODRÍA CORRESPONDER A UNA SUPERPOSICIÓN ESTROMAL Y REQUERIRÁ DE EVALUACIÓN COMPLEMENTARIA.
NO SE OBSERVAN CALCIFICACIONES SOSPECHOSAS.
SE EVIDENCIAN CALCIFICACIONES VASCULARES INCIPIENTES, ANULARES Y PUNTIFORMES AISLADAS EN AMBAS MAMAS.
IMÁGENES NODULARES CON CARACTERES GANGLIONARES EN AMBAS REGIONES PECTOAXILARES.
CONCLUSIÓN:
- ÁREA DE ASIMETRÍA FOCAL EN MAMA DERECHA, SIN CAMBIOS CON RESPECTO A MAMOGRAFÍA ANTERIOR.
- CALCIFICACIONES CON CARACTERES BENIGNOS EN AMBAS MAMAS.
- BI-RADS 0 (Según la ACR). Requerirá de estudio complementario.
RECOMENDACIONES:
- SE SUGIERE ECOGRAFÍA MAMARIA PARA POSTERIOR RECATEGORIZACIÓN.